Edad: 39 años
Motivo: Primer control mamográfico
Historia familiar: No
Tratamiento hormonal: No
Última menstruación: el mes pasado
Número de hijos: 1
MAMOGRAFÍA DIGITAL BILATERAL CRÁNEO-CAUDAL Y MEDIO LATERAL OBLÍCUAS
NO SE OBSERVAN ALTERACIONES CUTÁNEAS NI DEL MAMELÓN.
LAS MAMAS SE PRESENTAN DENSAS, LO QUE DISMINUYE LA SENSIBILIDAD MAMOGRÁFICA (TIPO D).
EN AMBAS MAMAS IMPRESIONAN ALGUNAS OPACIDADES NODULARES OVALADAS, ISODENSAS Y DE MÁRGENES OSCURECIDOS, QUE MIDEN ENTRE 3 Y 7 MM DE DIÁMETRO MAYOR, LAS CUALES REQUERIRÁN DE EVALUACIÓN ECOGRÁFICA.
NO SE OBSERVAN CALCIFICACIONES SOSPECHOSAS.
SE VISUALIZAN CALCIFICACIONES PUNTIFORMES AISLADAS EN AMBAS MAMAS.
LAS REGIONES PECTOAXILARES ABARCADAS SE PRESENTAN LIBRES.
CONCLUSIÓN:
- MAMAS DENSAS.
- OPACIDADES NODULARES DE NATURALEZA A DETERMINAR EN AMBAS MAMAS.
- CALCIFICACIONES CON CARACTERES BENIGNOS EN AMBAS MAMAS.
- BI-RADS 0 (Según la ACR). Requerirá de estudio complementario.
RECOMENDACIONES:
- SE SUGIERE ECOGRAFÍA MAMARIA PARA POSTERIOR RECATEGORIZACIÓN.